EDAD: 58 años
INDICACIÓN: Control
HISTORIA FAMILIAR: No
TERAPIA HORMONAL: No
FUM: hace 15 años
NÚMERO DE HIJOS: 3

MAMOGRAFÍA DIGITALIZADA BILATERAL CRÁNEO-CAUDAL Y MEDIO LATERAL OBLÍCUAS
No se observan alteraciones cutáneas ni del pezón.
Las mamas están compuestas por sectores dispersos de densidad fibroglandular (ACR tipo b).
En ambas mamas impresionan algunas áreas de asimetrías, de aspecto nodular, las cuales requerirán de evaluación complementaria.
Se evidencian calcificaciones puntiformes aisladas en ambas mamas.
No se visualizan calcificaciones sospechosas de malignidad.
Imágenes nodulares con caracteres ganglionares en ambas regiones pectoaxilares.
No se cuenta con estudios anteriores para informe comparativo.
CONCLUSIÓN Y VALORACIÓN:
- Asimetrías nodulares en ambas mamas.
- Calcificaciones con caracteres benignos en ambas mamas.
- BI-RADS ® 0 (según la ACR).
RECOMENDACIONES:
- Se sugiere ecografía mamaria para posterior recategorización.